EDAD: 74 años
MOTIVO DEL ESTUDIO: Control
HISTORIA FAMILIAR: No
TRATAMIENTO HORMONAL: No
FUM: hace 25 años
HIJOS: 5
MAMOGRAFÍA DIGITAL BILATERAL CRÁNEO-CAUDAL Y MEDIO LATERAL OBLÍCUAS
NO SE OBSERVAN ALTERACIONES CUTÁNEAS NI DEL MAMELÓN.
LAS MAMAS ESTÁN COMPUESTAS POR SECTORES DISPERSOS DE DENSIDAD FIBROGLANDULAR (MAMAS TIPO B).
NO SE OBSERVAN CALCIFICACIONES SOSPECHOSAS.
SE VISUALIZAN CALCIFICACIONES VASCULARES EN AMBAS MAMAS Y LINEALES GRUESAS EN LA MAMA IZQUIERDA.
IMÁGENES NODULARES CON CARACTERES GANGLIONARES EN AMBAS REGIONES PECTOAXILARES.
REGIÓN PECTOAXILAR DERECHA LIGERAMENTE PROMINENTE, A EXPENSAS DE TEJIDO ADIPOSO.
SIN CAMBIOS SIGNIFICATIVOS CON RESPECTO A MAMOGRAFÍA ANTERIOR REALIZADA EN FECHA 09-10-20 EN ESTE MISMO SERVICIO.
CONCLUSIÓN:
- CALCIFICACIONES CON CARACTERES BENIGNOS EN AMBAS MAMAS.
- BI-RADS 2 (Según la ACR).
RECOMENDACIONES:
- SE SUGIERE CONTROL MAMOGRÁFICO ANUAL.